EDAD: 46 años
MOTIVO: Cuadrantectomía derecha por Cancer
ANTECEDENTES FAMILIARES: No
TERAPIA HORMONAL: No
FUM: este mes
HIJOS: 0

MAMOGRAFÍA DIGITAL BILATERAL CRÁNEO-CAUDAL Y MEDIO LATERAL OBLÍCUAS
LAS MAMAS SE PRESENTAN HETEROGÉNEAMENTE DENSAS QUE PODRÍA OCULTAR ALGUNOS NÓDULOS PEQUEÑOS (MAMAS TIPO C).
EN LA INCIDENCIA MLO, REGIÓN SUPERIOR, PLANO POSTERIOR DE LA MAMA DERECHA, SE VISUALIZA RETRACCIÓN CUTÁNEA, ASOCIADA A LIGERA DISTORSIÓN DE LA ARQUITECTURA PARENQUIMATOSA Y A UN CLIP QUIRÚRGICO, A CORRELACIONAR CON ANTECEDENTE QUIRÚRGICO DE LA PACIENTE.
EN AMBAS MAMAS IMPRESIONAN ALGUNAS OPACIDADES NODULARES OVALADAS, ISODENSAS Y DE MÁRGENES OSCURECIDOS, QUE MIDEN ENTRE 3 Y 7 MM DE DIÁMETRO MAYOR.
NO SE OBSERVAN CALCIFICACIONES SOSPECHOSAS.
SE EVIDENCIAN CALCIFICACIONES PUNTIFORMES AISLADAS EN AMBAS MAMAS.
LAS REGIONES PECTOAXILARES ABARCADAS SE PRESENTAN LIBRES.
SIN CAMBIOS SIGNIFICATIVOS CON RESPECTO A MAMOGRAFÍA ANTERIOR DEL 18-06-21.
ECOGRAFÍA MAMARIA DE FECHA 08-11-21 INFORMA ESTUDIO SIN HALLAZGOS PATOLÓGICOS.
CONCLUSIÓN:
-  MAMAS CON ÁREAS DENSAS.
- ÁREA DE DISTORSIÓN PARENQUIMATOSA EN MAMA DEREHA, EN PROBABLE RELACIÓN A CAMBIOS POSQUIRÚRGICOS.
-  OPACIDADES NODULARES EN AMBAS MAMAS, SIN TRADUCCIÓN ECOGRÁFICA.
-  CALCIFICACIONES CON CARACTERES BENIGNOS EN AMBAS MAMAS.
-  BI-RADS 2 (Según la ACR).
RECOMENDACIONES:
- SE SUGIERE CORRELACIÓN CON ECOGRAFÍA MAMARIA ACTUALIZADA DEBIDO AL PATRÓN MAMOGRÁFICO Y A LOS HALLAZGOS ENCONTRADOS.